EDAD: 63 años
INDICACIÓN: Control
HISTORIA FAMILIAR: No
TERAPIA HORMONAL: No
ÚLTIMA MENSTRUACIÓN: hace 9 años
NÚMERO DE HIJOS: 7

MAMOGRAFÍA DIGITALIZADA BILATERAL CRÁNEO-CAUDAL Y MEDIO LATERAL OBLÍCUAS
No se observan alteraciones cutáneas ni del pezón.
Las mamas están compuestas por sectores dispersos de densidad fibroglandular (ACR tipo b).
No se visualizan calcificaciones sospechosas de malignidad.
Se evidencian calcificaciones vasculares incipientes en ambas mamas.
Imágenes nodulares con caracteres ganglionares en ambas regiones pectoaxilares.
CONCLUSIÓN:
- Calcificaciones con caracteres benignos en ambas mamas.
- BI-RADS ® 2 (según la ACR).
RECOMENDACIONES:
- Se sugiere correlación con ecografía mamaria y control mamográfico anual.